Edad: 42 años
Indicación: Primer control mamográfico
Historia familiar: No
Terapia hormonal: No
FUM: este mes
Hijos: 3

MAMOGRAFÍA DIGITALIZADA BILATERAL CRÁNEO-CAUDAL Y MEDIO LATERAL OBLÍCUAS
No se observan alteraciones cutáneas. Impresiona pezón umbilicado bilateral.
Las mamas se presentan heterogéneamente densas que podría ocultar algunos nódulos pequeños (ACR tipo c).
No se visualizan calcificaciones sospechosas de malignidad.
Las regiones pectoaxilares abarcadas se presentan libres
No se cuenta con estudios previos para informe comparativo.
CONCLUSIÓN Y VALORACIÓN:
- Mamas con áreas densas.
- BI-RADS ® 1 (según la ACR).
RECOMENDACIONES:
- Se sugiere correlación con ecografía mamaria debido al patrón mamográfico.